Edad: 50 años
Motivo del estudio: Control
Historia familiar: No
Tratamiento hormonal: No
Última menstruación: este mes
Hijos: 5
MAMOGRAFÍA DIGITAL BILATERAL CRÁNEO-CAUDAL Y MEDIO LATERAL OBLÍCUAS
NO SE OBSERVAN ALTERACIONES CUTÁNEAS NI DEL MAMELÓN.-
LAS MAMAS SE PRESENTAN HETEROGÉNEAMENTE DENSAS QUE PODRÍA OCULTAR ALGUNOS NÓDULOS PEQUEÑOS (MAMAS TIPO C).-
EN EL CSE, PLANO POSTERIOR DE LA MAMA DERECHA, SE VISUALIZA UNA IMAGEN NODULAR OVALADA, ISODENSA, CIRCUNSCRIPTA, DE 7 MM DE DIÁMETRO MAYOR, CON CARACTERES DE GANGLIO LINFÁTICO INTRAMAMARIO.-
NO SE OBSERVAN  CALCIFICACIONES SOSPECHOSAS.-
IMÁGENES NODULARES CON CARACTERES GANGLIONARES DE ASPECTO HABITUAL EN AMBAS REGIONES PECTOAXILARES.-
CONCLUSIÓN:
- MAMAS CON ÁREAS DENSAS.-
- IMAGEN NODULAR CON CARÁCTER DE GLI EN MAMA DERECHA.-
- BI-RADS 2 (Según la ACR).
RECOMENDACIONES:
- SE SUGIERE CORRELACIÓN CON ECOGRAFÍA MAMARIA DEBIDO AL PATRÓN MAMOGRÁFICO.-